Edad: 70 años
Motivo del estudio: Control
Historia familiar: No
Terapia hormonal: No
Última menstruación: hace 18 años
Hijos: 1
MAMOGRAFÍA DIGITAL BILATERAL CRÁNEO-CAUDAL Y MEDIO LATERAL OBLÍCUAS
NO SE OBSERVAN ALTERACIONES CUTÁNEAS NI DEL MAMELÓN.
LAS MAMAS SE PRESENTAN HETEROGÉNEAMENTE DENSAS EN AMBAS REGIONES RETROAREOLARES, QUE PODRÍA OCULTAR ALGUNOS NÓDULOS PEQUEÑOS, EL RESTO DE LAS DOS MAMAS SE COMPONE DE SECTORES DISPERSOS DE DENSIDAD FIBROGLANDULAR (MAMAS TIPO C).
EN EL CSE, PLANO MEDIO DE LA MAMA IZQUIERDA, SE VISUALIZA UNA IMAGEN NODULAR OVALADA, ISODENSA, CIRCUNSCRITA, DE 5 MM DE DIÁMETRO MAYOR, CON CARACTERES DE GANGLIO LINFÁTICO INTRAMAMARIO.
NO SE OBSERVAN CALCIFICACIONES SOSPECHOSAS.
SE EVIDENCIAN CALCIFICACIONES VASCULARES INCIPIENTES Y PUNTIFORMES AISLADAS EN AMBAS MAMAS Y ANULARES EN LA MAMA DERECHA.
IMÁGENES NODULARES CON CARACTERES GANGLIONARES EN AMBAS REGIONES PECTOAXILARES.
CONCLUSIÓN:
- MAMAS CON ÁREAS DENSAS.
- IMAGEN NODULAR CON CARÁCTER DE GLI EN MAMA IZQUIERDA.
- CALCIFICACIONES CON CARACTERES BENIGNOS EN AMBAS MAMAS.
- BI-RADS 2 (Según la ACR).
RECOMENDACIONES:
- SE SUGIERE CORRELACIÓN CON ECOGRAFÍA MAMARIA DEBIDO AL PATRÓN MAMOGRÁFICO Y CONTROL MAMOGRÁFICO ANUAL.